EDAD: 81 años
MOTIVO DEL ESTUDIO: Control
HISTORIA FAMILIAR: No
TRATAMIENTO HORMONAL: No
FUM: hace 36 años
HIJOS: 3

MAMOGRAFÍA DIGITALIZADA BILATERAL CRÁNEO-CAUDAL Y MEDIO LATERAL OBLÍCUAS
Las mamas están compuestas por sectores dispersos de densidad fibroglandular (ACR tipo b).
En la unión de cuadrantes externos, plano medio de la mama izquierda, llama la atención un área de asimetría focal, la cual requerirá de evaluación complementaria.
Se evidencian calcificaciones vasculares incipientes y puntiformes aisladas en ambas mamas.
No se visualizan calcificaciones sospechosas de malignidad.
En la región pectoaxilar derecha, se observa parcialmente una tumoración, la cual impresiona estar compuesta por estroma mamario escaso, además de macrocalcificaciones, de aspecto distrófico.
Imágenes nodulares con caracteres ganglionares, en ambas regiones pectoaxilares.
No se cuenta con estudios anteriores para informe comparativo.
CONCLUSIÓN Y VALORACIÓN:
- Área de asimetría focal en mama izquierda.
- Tumoración asociada a calcificaciones groseras en RPA derecha.
- Calcificaciones con caracteres benignos en ambas mamas.
- BI-RADS ® 0 (según la ACR). Requerirá de estudio complementario.
RECOMENDACIONES:
- Se sugiere correlación con ecografía mamaria para posterior recategorización.